Edad: 49 años
Motivo del estudio: Control
Historia familiar: No
Tratamiento hormonal: No
Última menstruación: hace 1 año
Número de hijos: 2
MAMOGRAFÍA DIGITAL BILATERAL CRÁNEO-CAUDAL Y MEDIO LATERAL OBLÍCUAS
NO SE OBSERVAN ALTERACIONES CUTÁNEAS NI DEL MAMELÓN.
LAS MAMAS SE PRESENTAN HETEROGÉNEAMENTE DENSAS QUE PODRÍA OCULTAR ALGUNOS NÓDULOS PEQUEÑOS (MAMAS TIPO C).
NO SE OBSERVAN CALCIFICACIONES SOSPECHOSAS.
SE VISUALIZAN CALCIFICACIONES PUNTIFORMES AISLADAS EN AMBAS MAMAS.
IMÁGENES NODULARES CON CARACTERES GANGLIONARES EN AMBAS REGIONES PECTOAXILARES, ALGUNAS DE ELLAS LLEGAN AL CSE DE AMBAS MAMAS.
SIN CAMBIOS SIGNIFICATIVOS CON RESPECTO A MAMOGRAFÍA ANTERIOR DEL 24-09-18.
CONCLUSIÓN:
- MAMAS CON ÁREAS DENSAS.
- CALCIFICACIONES CON CARACTERES BENIGNOS EN AMBAS MAMAS.
- BI-RADS 2 (Según la ACR).
RECOMENDACIONES:
- SE SUGIERE CORRELACIÓN CON ECOGRAFÍA MAMARIA DEBIDO AL PATRÓN MAMOGRÁFICO Y CONTROL MAMOGRÁFICO ANUAL.